Edad: 57 años
Motivo: Control
Historia familiar: No
Tratamiento hormonal: No
FUM: hace 12 años
Hijos: 2
MAMOGRAFÍA DIGITAL BILATERAL CRÁNEO-CAUDAL Y MEDIO LATERAL OBLÍCUAS
No se observan alteraciones cutáneas ni del pezón.
Las mamas están compuestas por sectores dispersos de densidad fibroglandular (ACR tipo b).
En el CII, plano posterior de la mama izquierda, se visualiza una pequeña imagen nodular ovalada, isodensa, circunscrita, de 5 mm de diámetro, la cual según la ectoscopía correspondería a nevus cutáneo.
Se evidencian calcificaciones redondeadas aisladas en ambas mamas.
No se observan calcificaciones sospechosas de malignidad.
Imágenes nodulares con caracteres ganglionares en ambas regiones pectoaxilares.
Sin cambios significativos con respecto a mamografía anterior.
CONCLUSIÓN:
- Calcificaciones con caracteres benignos en ambas mamas.
- BI-RADS ® 2 (según la ACR).
RECOMENDACIONES:
- Se sugiere correlación con ecografía mamaria y control mamográfico anual.